EDAD: 57 años
MOTIVO DEL ESTUDIO: Control
HISTORIA FAMILIAR: No
TERAPIA HORMONAL: No
ÚLTIMA MENSTRUACIÓN: hace 4 años
NÚMERO DE HIJOS: 3
MAMOGRAFÍA DIGITALIZADA BILATERAL CRÁNEO-CAUDAL Y MEDIO LATERAL OBLÍCUAS
No se observan alteraciones cutáneas ni del pezón.
Las mamas están compuestas por sectores dispersos de densidad fibroglandular, observándose mayor confluencia estromal en ambas regiones retroareolares (ACR tipo b).
En la unión de cuadrantes superiores, plano medio de la mama derecha, llama la atención un área de asimetría focal, ya delimitada en mamografía anterior y la cual no presenta cambios significativos.
Se evidencian calcificaciones puntiformes aisladas en ambas mamas.
No se visualizan calcificaciones sospechosas de malignidad.
Imágenes nodulares con caracteres ganglionares en ambas regiones pectoaxilares, algunos parcialmente visualizados.
CONCLUSIÓN Y VALORACIÓN:
- Área de asimetría focal en mama derecha, estable.
- Calcificaciones con caracteres benignos en ambas mamas.
- BI-RADS ® 2 (según la ACR).
RECOMENDACIONES:
- Se sugiere correlación con ecografía mamaria y control mamográfico anual.